Edad: 43 años
Indicación: Control
Historia familiar: Tía(s)
Terapia hormonal: No
Última menstruación: este mes
Hijos: 3
MAMOGRAFÍA DIGITALIZADA BILATERAL CRÁNEO-CAUDAL Y MEDIO LATERAL OBLÍCUAS
No se observan alteraciones cutáneas. Impresiona pezón umbilicado derecho.
Las mamas están compuestas por sectores dispersos de densidad fibroglandular (ACR tipo b).
En la unión de cuadrantes externos, plano medio de la mama derecha, se visualiza una imagen nodular ovalada, isodensa, circunscrita, de 8 mm de diámetro mayor.
No se evidencian calcificaciones sospechosas de malignidad.
Imágenes nodulares con caracteres ganglionares en ambas regiones pectoaxilares.
No se cuenta con estudios previos para informe comparativo.
CONCLUSIÓN:
- Imagen nodular de naturaleza a determinar en la mama derecha.
- BI-RADS ® 0 (según la ACR). Requerirá de estudio complementario.
RECOMENDACIONES:
- Se sugiere ecografía mamaria para posterior recategorización.